Edad: 45 años
Motivo: Control
Antecedentes familiares: No
Terapia hormonal: No
FUM: hace más de 1 año
Hijos: 3

MAMOGRAFÍA DIGITALIZADA BILATERAL CRÁNEO-CAUDAL Y MEDIO LATERAL OBLÍCUAS
No se observan alteraciones cutáneas ni del pezón.
Las mamas están compuestas por tejido adiposo casi en su totalidad (ACR tipo a).
En el CSE, plano posterior de la mama derecha, se visualizan al menos tres pequeñas imágenes nodulares ovaladas, isodensas, circunscriptas, que miden entre 3 y 5 mm de diámetro mayor, con caracteres de ganglios linfáticos intramamarios.
No se visualizan calcificaciones sospechosas de malignidad.
Imágenes nodulares con caracteres ganglionares, en ambas regiones pectoaxilares.
No se cuenta con estudios previos para informe comparativo.
CONCLUSIÓN Y VALORACIÓN:
- Imágenes nodulares con caracteres de GLI en mama derecha.
- BI-RADS ® 2 (según la ACR).
RECOMENDACIONES:
- Se sugiere control anual.